EDAD: 57 años
MOTIVO DEL ESTUDIO: Control
ANTECEDENTES FAMILIARES: No
TRATAMIENTO HORMONAL: No
ÚLTIMA MENSTRUACIÓN: hace 7 años
NÚMERO DE HIJOS: 3
MAMOGRAFÍA DIGITAL BILATERAL CRÁNEO-CAUDAL Y MEDIO LATERAL OBLÍCUAS
NO SE OBSERVAN ALTERACIONES CUTÁNEAS NI DEL MAMELÓN.
LAS MAMAS ESTÁN COMPUESTAS POR SECTORES DISPERSOS DE DENSIDAD FIBROGLANDULAR (MAMAS TIPO B).
EN AMBAS MAMAS IMPRESIONAN ALGUNAS OPACIDADES NODULARES OVALADAS, ISODENSAS Y DE MÁRGENES OSCURECIDOS, QUE MIDEN ENTRE 5 Y 8 MM DE DIÁMETRO MAYOR.
NO SE OBSERVAN CALCIFICACIONES SOSPECHOSAS.
SE EVIDENCIAN CALCIFICACIONES PUNTIFORMES AISLADAS EN AMBAS MAMAS.
IMÁGENES NODULARES CON CARACTERES GANGLIONARES EN AMBAS REGIONES PECTOAXILARES.
AMBAS REGIONES PECTOAXILARES PROMINENTES, A EXPENSAS DE TEJIDO ADIPOSO.
EN ESTUDIO ACTUAL IMPRESIONA UNA LIGERA DISMINUCIÓN DE LA DENSIDAD MAMARIA Y ALGUNAS OPACIDADES NODULARES EN AMBAS MAMAS, EN COMPARACIÓN CON MAMOGRAFÍA ANTERIOR REALIZADA EN FECHA 26-03-19 EN ESTE MISMO SERVICIO.
CONCLUSIÓN:
- OPACIDADES NODULARES DE NATURALEZA A DETERMINAR EN AMBAS MAMAS.
- CALCIFICACIONES CON CARACTERES BENIGNOS EN AMBAS MAMAS.
- BI-RADS 0 (Según la ACR). Requerirá de estudio complementario.
RECOMENDACIONES:
- SE SUGIERE ECOGRAFÍA MAMARIA PARA POSTERIOR RECATEGORIZACIÓN.